Edad: 50 años
Motivo del estudio: Control
Antecedentes familiares: No
Tratamiento hormonal: No
FUM: este mes
Hijos: 3

MAMOGRAFÍA DIGITAL BILATERAL CRÁNEO-CAUDAL Y MEDIO LATERAL OBLÍCUAS
No se observan alteraciones cutáneas ni del pezón.
Las mamas están compuestas por sectores dispersos de densidad fibroglandular, observándose mayor confluencia estromal en ambos cuadrantes superoexternos (ACR tipo b).
No se logra apreciar nódulos, asimetrías ni distorsión de la arquitectura parenquimatosa.
No se visualizan calcificaciones sospechosas de malignidad.
Las regiones pectoaxilares abarcadas se presentan libres.
No se cuenta con estudios anteriores para informe comparativo.
IMPRESIÓN DIAGNÓSTICA Y VALORACIÓN:
- Mamografía dentro de los parámetros normales para la edad de la paciente.
- BI-RADS ® 1 (según la ACR).
RECOMENDACIONES:
- Se sugiere correlación con ecografía mamaria y control mamográfico anual.